Edad: 58 años
Indicación: Control pre quirúrgico
Historia familiar: No
Terapia hormonal: No
FUM: hace 6 años
Número de hijos: 5

MAMOGRAFÍA DIGITAL BILATERAL CRÁNEO-CAUDAL Y MEDIO LATERAL OBLÍCUAS
NO SE OBSERVAN ALTERACIONES CUTÁNEAS NI DEL MAMELÓN.
LAS MAMAS ESTÁN COMPUESTAS POR TEJIDO ADIPOSO CASI EN SU TOTALIDAD (MAMAS TIPO A).
NO SE OBSERVAN CALCIFICACIONES SOSPECHOSAS.
SE EVIDENCIAN CALCIFICACIONES PUNTIFORMES AISLADAS EN AMBAS MAMAS Y UNA ANULAR EN LA MAMA DERECHA.
IMÁGENES NODULARES CON CARACTERES GANGLIONARES EN LA REGIÓN PECTOAXILAR DERECHA.
CONCLUSIÓN:
- CALCIFICACIONES CON CARACTERES BENIGNOS EN AMBAS MAMAS.
- BI-RADS 2 (Según la ACR).
RECOMENDACIONES:
- SE SUGIERE CONTROL MAMOGRÁFICO ANUAL.